Edad: 42 años
Motivo del estudio: Control
Antecedentes familiares: Madre
Tratamiento hormonal: No
Última menstruación: este mes
Número de hijos: 2

MAMOGRAFÍA DIGITALIZADA BILATERAL CRÁNEO-CAUDAL Y MEDIO LATERAL OBLÍCUAS
No se observan alteraciones cutáneas ni del pezón.
Las mamas se presentan heterogéneamente densas que podría ocultar algunos nódulos pequeños (mamas tipo c).
En la incidencia MLO, región superior, plano medio de la mama derecha, impresiona un área de asimetría, no delimitada en mamografía anterior.
No se observan calcificaciones sospechosas.
Se visualizan calcificaciones puntiformes aisladas en ambas mamas.
Imágenes nodulares con caracteres ganglionares en ambas regiones pectoaxilares.
CONCLUSIÓN:
- Mamas con áreas densas.
- Área de asimetría en mama derecha.
- Calcificaciones con caracteres benignos en ambas mamas.
- Bi-rads 0 (según la ACR). Requerirá de estudio complementario.
RECOMENDACIONES:
- Se sugiere ecografía mamaria para posterior recategorización.